Edad: 46 años
Indicación: Control
Historia familiar: No
Tratamiento hormonal: No
Número de hijos: 2

MAMOGRAFÍA DIGITAL BILATERAL CRÁNEO-CAUDAL Y MEDIO LATERAL OBLÍCUAS
NO SE OBSERVAN ALTERACIONES CUTÁNEAS NI DEL MAMELÓN.-
LAS MAMAS SE PRESENTAN HETEROGÉNEAMENTE DENSAS QUE PODRÍA OCULTAR ALGUNOS NÓDULOS PEQUEÑOS (MAMAS TIPO C).-
NO SE OBSERVAN  CALCIFICACIONES SOSPECHOSAS.-
SE VISUALIZAN CALCIFICACIONES PUNTIFORMES AISLADAS EN AMBAS MAMAS.-
IMÁGENES NODULARES CON CARACTERES GANGLIONARES EN AMBAS REGIONES PECTOAXILARES.-
EN ESTUDIO ACTUAL NO OBSERVAMOS ÁREA DE ASIMETRÍA FOCAL EN MAMA IZQUIERDA, DESCRITA EN MAMOGRAFÍA ANTERIOR REALIZADA EN FECHA 29-11-18.-
CONCLUSIÓN:
- MAMAS CON ÁREAS DENSAS.-
- CALCIFICACIONES CON CARACTERES BENIGNOS EN AMBAS MAMAS.-
- BI-RADS 2 (Según la ACR).-
RECOMENDACIONES:
- SE SUGIERE ECOGRAFÍA MAMARIA DEBIDO AL PATRÓN MAMOGRÁFICO.-